Edad: 45 años
Indicación: Primer control mamográfico
Historia familiar: No
Terapia hormonal: ACI
FUM: este mes
Número de hijos: 2

MAMOGRAFÍA DIGITALIZADA BILATERAL CRÁNEO-CAUDAL Y MEDIO LATERAL OBLÍCUAS
No se observan alteraciones cutáneas ni del pezón.
Las mamas se presentan heterogéneamente densas que podría ocultar algunos nódulos pequeños (mamas tipo c).
En el plano medio de ambas mamas, impresionan dos imágenes nodulares ovaladas, isodensas, circunscritas, una en el CSE de la mama derecha, de 6 mm y la otra, en la unión de cuadrantes internos, de 10 mm de diámetro mayor.
No se observan calcificaciones sospechosas.
Se evidencian calcificaciones puntiformes aisladas en ambas mamas.
Imágenes nodulares con caracteres ganglionares en ambas regiones pectoaxilares.
CONCLUSIÓN:
- Mamas con áreas densas.
- Imágenes nodulares de naturaleza a determinar en ambas mamas.
- Calcificaciones con caracteres benignos en ambas mamas.
- Bi-rads 0 (según la ACR). Requerirá de estudio complementario.
RECOMENDACIONES:
- Se sugiere ecografía mamaria para posterior recategorización.